Edad: 65 años
Motivo del estudio: Control
Antecedentes familiares: No
Tratamiento hormonal: No
Última menstruación: hace 18 años
Número de hijos: 11

MAMOGRAFÍA DIGITALIZADA BILATERAL CRÁNEO-CAUDAL Y MEDIO LATERAL OBLÍCUAS
No se observan alteraciones cutáneas ni del pezón.
Las mamas están compuestas por tejido adiposo casi en su totalidad (ACR tipo a).
En la incidencia MLO, región inferior, plano posterior de la mama derecha, se visualiza una imagen nodular de baja densidad, compatible con nevus cutáneo.
No se observan calcificaciones sospechosas.
Se evidencian calcificaciones vasculares incipientes, ductales y anulares en ambas mamas.
Imágenes nodulares con caracteres ganglionares en ambas regiones pectoaxilares.
Región pectoaxilar derecha ligeramente prominente, a expensas de tejido adiposo.
CONCLUSIÓN:
- Calcificaciones con caracteres benignos en ambas mamas.
- BI-RADS ® 2 (según la ACR).
RECOMENDACIONES:
- Se sugiere control mamográfico anual.